EDAD: 67 años
MOTIVO: Control
HISTORIA FAMILIAR: No
TERAPIA HORMONAL: No
ÚLTIMA MENSTRUACIÓN: hace 17 años
NÚMERO DE HIJOS: 6

MAMOGRAFÍA DIGITAL BILATERAL CRÁNEO-CAUDAL Y MEDIO LATERAL OBLÍCUAS
LAS MAMAS ESTÁN COMPUESTAS POR SECTORES DISPERSOS DE DENSIDAD FIBROGLANDULAR (MAMAS TIPO B).
EN EL CSE DE LA MAMA IZQUIERDA, SE OBSERVA RETRACCIÓN CUTÁNEA, EN PROBABLE RELACIÓN A CIRUGÍA ANTERIOR.
EN EL CSE, PLANO POSTERIOR DE LA MAMA DERECHA, SE VISUALIZA UN ÁREA DE ASIMETRÍA FOCAL, LA CUAL NO PRESENTA CAMBIOS CON RESPECTO A MAMOGRAFÍA ANTERIOR DE FECHA 02-07-28.
NO SE OBSERVAN CALCIFICACIONES SOSPECHOSAS.
SE EVIDENCIAN CALCIFICACIONES VASCULARES INCIPIENTES EN AMBAS MAMAS.
IMÁGENES NODULARES CON CARACTERES GANGLIONARES EN LA REGIÓN PECTOAXILAR IZQUIERDA.
CONCLUSIÓN:
- BI-RADS 2 (Según la ACR).
RECOMENDACIONES:
- SE SUGIERE CORRELACIÓN CON ECOGRAFÍA MAMARIA Y CONTROL MAMOGRÁFICO ANUAL